Edad: 52 años
Motivo: Control
Historia familiar: Hermana(s)
Tratamiento hormonal: ACO
Última menstruación: este mes
Número de hijos: 2
MAMOGRAFÍA DIGITAL BILATERAL CRÁNEO-CAUDAL Y MEDIO LATERAL OBLÍCUAS
NO SE OBSERVAN ALTERACIONES CUTÁNEAS NI DEL MAMELÓN.
LAS MAMAS SE PRESENTAN HETEROGÉNEAMENTE DENSAS QUE PODRÍA OCULTAR ALGUNOS NÓDULOS PEQUEÑOS (MAMAS TIPO C).
EN AMBAS MAMAS IMPRESIONAN ALGUNAS IMÁGENES NODULARES OVALADAS, ISODENSAS Y DE MÁRGENES OSCURECIDOS, QUE MIDEN ENTRE 4 Y 6 MM DE DIÁMETRO MAYOR, LAS CUALES REQUERIRÁN DE EVALUACIÓN ECOGRÁFICA.
NO SE OBSERVAN CALCIFICACIONES SOSPECHOSAS.
SE VISUALIZAN CALCIFICACIONES VASCULARES INCIPIENTES Y PUNTIFORMES AISLADAS EN AMBAS MAMAS.
IMÁGENES NODULARES CON CARACTERES GANGLIONARES EN AMBAS REGIONES PECTOAXILARES.
SIN CAMBIOS SIGNIFICATIVOS CON RESPECTO A MAMOGRAFÍA ANTERIOR REALIZADA EN FECHA 06-01-20 EN ESTE MISMO SERVICIO.
CONCLUSIÓN:
- MAMAS CON ÁREAS DENSAS.
- IMÁGENES NODULARES DE NATURALEZA A DETERMINAR EN AMBAS MAMAS.
- CALCIFICACIONES CON CARACTERES BENIGNOS EN AMBAS MAMAS.
- BI-RADS 0 (Según la ACR). Requerirá de estudio complementario.
RECOMENDACIONES:
- SE SUGIERE ECOGRAFÍA MAMARIA PARA POSTERIOR RECATEGORIZACIÓN.